EDAD: 49 años
MOTIVO: Nódulos mamarios bilaterales
HISTORIA FAMILIAR: No
TERAPIA HORMONAL: No
FUM: este mes
HIJOS: 1

MAMOGRAFÍA DIGITALIZADA BILATERAL CRÁNEO-CAUDAL Y MEDIO LATERAL OBLÍCUAS
No se observan alteraciones cutáneas ni del pezón.
Las mamas son muy densas, lo que disminuye la sensibilidad mamográfica (ACR tipo d).
En ambas mamas se visualizan varias imágenes nodulares ovaladas, isodensas, algunas circunscritas y otras de márgenes oscurecidos, que miden entre 5 y 15 mm de diámetro mayor, ya delimitadas en mamografías anteriores.
Se evidencian calcificaciones puntiformes aisladas en ambas mamas.
No se observan calcificaciones sospechosas de malignidad.
Imágenes nodulares con caracteres ganglionares en ambas regiones pectoaxilares, el del lado izquierdo parcialmente visualizado.
CONCLUSIÓN:
- Mamas densas.
- Imágenes nodulares en ambas mamas, las cuales, según última ecografía mamaria con la que contamos, corresponderían a formaciones quísticas simples.
- Calcificaciones con caracteres benignos en ambas mamas.
- En confrontación ecográfica y mamográfica, corresponde a BI-RADS ® 2 (según la ACR).
RECOMENDACIONES:
- Se sugiere ecografía mamaria actualizada y control mamográfico anual.